Edad: 43 años
Motivo: Paciente refiere cirugía de ambas mamas por mastitis, se observan cicatrices.
Historia familiar: No
Terapia hormonal: ACO
FUM: el mes pasado
Hijos: 3

MAMOGRAFÍA DIGITALIZADA BILATERAL CRÁNEO-CAUDAL Y MEDIO LATERAL OBLÍCUAS
Las mamas se presentan heterogéneamente densas que podría ocultar algunos nódulos pequeños (ACR tipo c).
Se evidencian calcificaciones puntiformes aisladas en ambas mamas.
No se visualizan calcificaciones sospechosas de malignidad.
Las regiones pectoaxilares abarcadas se presentan libres.
Estudio mamografía anterior describe áreas de distorsión parenquimatosa en ambas mamas, en probable relación a cambios posquirúrgicos.
Ecografía mamaria con la que contamos informa mamas ecográficamente normales.
IMPRESIÓN DIAGNÓSTICA Y VALORACIÓN:
- Mamas con áreas densas.
- Calcificaciones con caracteres benignos en ambas mamas.
- BI-RADS ® 2 (según la ACR).
RECOMENDACIONES:
- Se sugiere control anual.